EDAD: 70 años
INDICACIÓN: Control
HISTORIA FAMILIAR: No
TERAPIA HORMONAL: No
ÚLTIMA MENSTRUACIÓN: hace 15 años
NÚMERO DE HIJOS: 5
MAMOGRAFÍA DIGITALIZADA BILATERAL CRÁNEO-CAUDAL Y MEDIO LATERAL OBLÍCUAS
No se observan alteraciones cutáneas ni del pezón.
Las mamas están compuestas por sectores dispersos de densidad fibroglandular (mamas tipo b).
En el CSE de ambas mamas, se visualizan algunas imágenes nodulares, ovaladas, isodensas, circunscritas, al menos tres del lado derecho y dos del lado izquierdo, que miden entre 4 y 7 mm de diámetro mayor, con caracteres de ganglios linfáticos intramamarios.
No se observan calcificaciones sospechosas.
Se evidencian calcificaciones vasculares en ambas mamas.
Imágenes nodulares con caracteres ganglionares en ambas regiones pectoaxilares.
CONCLUSIÓN:
- Imágenes nodulares con caracteres de GLI en ambas mamas.
- Calcificaciones con caracteres benignos en ambas mamas.
- Bi-rads 2 (según la ACR).
RECOMENDACIONES:
- Se sugiere control mamográfico anual.